Edad: 68 años
Motivo del estudio: Primer control mamográfico
Historia familiar: No
Terapia hormonal: No
Última menstruación: hace 15 años
Número de hijos: 0

MAMOGRAFÍA DIGITAL BILATERAL CRÁNEO-CAUDAL Y MEDIO LATERAL OBLÍCUAS
NO SE OBSERVAN ALTERACIONES CUTÁNEAS NI DEL MAMELÓN.
LAS MAMAS SE PRESENTAN HETEROGÉNEAMENTE DENSAS EN AMBAS REGIONES RETROAREOLARES, QUE PODRÍA OCULTAR ALGUNOS NÓDULOS PEQUEÑOS, EL RESTO DE LAS DOS MAMAS SE COMPONE DE SECTORES DISPERSOS DE DENSIDAD FIBROGLANDULAR (MAMAS TIPO C).
EN EL CSE, PLANO MEDIO-POSTERIOR DE LA MAMA DERECHA, SE VISUALIZA UNA IMAGEN NODULAR OVALADA, ISODENSA Y DE MÁRGENES MAL DEFINIDOS, DE 35 MM DE DIÁMETRO MAYOR, LA CUAL REQUERIRÁ DE EVALUACIÓN COMPLEMENTARIA.
NO SE OBSERVAN CALCIFICACIONES SOSPECHOSAS.
SE EVIDENCIAN CALCIFICACIONES PUNTIFORMES AISLADAS EN AMBAS MAMAS.
LAS REGIONES PECTOAXILARES ABARCADAS SE PRESENTAN LIBRES.
CONCLUSIÓN:
- MAMAS CON ÁREAS DENSAS.
- IMAGEN NODULAR DE NATURALEZA A DETERMINAR EN MAMA DERECHA.
- CALCIFICACIONES CON CARACTERES BENIGNOS EN AMBAS MAMAS.
- BI-RADS 0 (Según la ACR).
RECOMENDACIONES:
- SE SUGIERE ECOGRAFÍA MAMARIA PARA POSTERIOR RECATEGORIZACIÓN.